Edad: 69 años
Indicación: Control
Antecedentes familiares: No
Tratamiento hormonal: No
Última menstruación: hace 13 años
Número de hijos: 3
MAMOGRAFÍA DIGITALIZADA BILATERAL CRÁNEO-CAUDAL Y MEDIO LATERAL OBLÍCUAS
No se observan alteraciones cutáneas ni del pezón.
Las mamas están compuestas por sectores dispersos de densidad fibroglandular (mamas tipo b).
En la incidencia MLO, región superior, plano posterior de la mama derecha, se visualizan al menos dos pequeñas imágenes nodulares redondeadas, isodensas, circunscritas, que miden entre 3 y 4 mm de diámetro, con caracteres de ganglios linfáticos intramamarios.
No se observan calcificaciones sospechosas.
Se evidencian calcificaciones redondeadas aisladas en ambas mamas.
Imágenes nodulares con caracteres ganglionares en ambas regiones pectoaxilares.
Sin cambios significativos con respecto a mamografía anterior.
CONCLUSIÓN:
- Imágenes nodulares con caracteres de GLI en la mama derecha.
- Calcificaciones con caracteres benignos en ambas mamas.
- Bi-rads 2 (según la ACR).
RECOMENDACIONES:
- Se sugiere control anual.